Edad: 44 años
Motivo: Control
Historia familiar: No
Tratamiento hormonal: No
Última menstruación: este mes
Hijos: 1
MAMOGRAFÍA DIGITAL BILATERAL CRÁNEO-CAUDAL Y MEDIO LATERAL OBLÍCUAS
No se observan alteraciones cutáneas ni del pezón.
Las mamas se presentan heterogéneamente densas, que podría ocultar algunos nódulos pequeños (ACR tipo c).
En el CSE, plano medio de la mama izquierda, se observa una pequeña imagen nodular redondeada, isodensa, circunscrita, de 5 mm de diámetro, con caracteres de ganglio linfático intramamario.
No evidencian calcificaciones sospechosas de malignidad.
Se evidencian calcificaciones puntiformes aisladas en ambas mamas.
Imágenes nodulares con caracteres ganglionares en ambas regiones pectoaxilares, el del lado derecho parcialmente visualizado.
No contamos con estudios previos para informe comparativo.
CONCLUSIÓN Y VALORACIÓN:
-  Mamas con áreas densas.
- Imagen nodular con carácter de GLI en la mama izquierda.
- Calcificaciones con caracteres benignos en ambas mamas.
-  BI-RADS 2 (Según la ACR).
RECOMENDACIONES:
- Se sugiere correlación con ecografía mamaria debido al patrón mamográfico.